Edad: 58 años
Indicación: Cirugía de mama izquierda por nódulo - Control
Historia familiar: No
Terapia hormonal: No
FUM: hace 9 años
Número de hijos: 2

MAMOGRAFÍA DIGITAL BILATERAL CRÁNEO-CAUDAL Y MEDIO LATERAL OBLÍCUAS
Las mamas están compuestas por sectores dispersos de densidad fibroglandular (mamas tipo b).
En la región retroareolar de la mama izquierda se visualiza retracción cutánea, con ligera distorsión de la arquitectura retroareolar, a correlacionar con antecedente quirúrgico.
En la incidencia CC, región interna de la mama izquierda, se observa una imagen nodular, la cual, según la ectoscopía, correspondería a nevus cutáneo.
No se observan calcificaciones sospechosas.
Se evidencian calcificaciones anulares y puntiformes aisladas en ambas mamas.
Imágenes nodulares con caracteres ganglionares en ambas regiones pectoaxilares.
En estudio actual, no delimitamos imágenes nodulares en mama izquierda, visualizas en mamografías anteriores (paciente con antecedente de cirugía de nódulo en mama izquierda).
CONCLUSIÓN:
- Área de distorsión parenquimatosa en mama izquierda, en probable relación a cambios posquirúrgicos.
- Calcificaciones con caracteres benignos en ambas mamas.
- Bi-rads 2 (según la ACR).
RECOMENDACIONES:
- Se sugiere correlación con ecografía mamaria actualizada.